Edad: 62 años
Indicación: Control
Antecedentes familiares: No
Tratamiento hormonal: No
FUM: hace 12 años
Número de hijos: 3
MAMOGRAFÍA DIGITAL BILATERAL CRÁNEO-CAUDAL Y MEDIO LATERAL OBLÍCUAS
No se observan alteraciones cutáneas ni del pezón.
Las mamas se presentan heterogéneamente densas que podrían ocultar algunos nódulos pequeños (ACR tipo c).
No se logra apreciar asimetrías ni distorsión de la arquitectura parenquimatosa.
No se visualizan calcificaciones sospechosas de malignidad.
Se evidencian calcificaciones vasculares incipientes y redondeadas aisladas en ambas mamas.
Las regiones pectoaxilares abarcadas se presentan libres.
No se cuenta con estudios previos para informe comparativo.
IMPRESIÓN DIAGNÓSTICA Y VALORACIÓN:
- Mamas con áreas densas.
- Calcificaciones con caracteres benignos en ambas mamas.
- BI-RADS ® 2 (según la ACR).
RECOMENDACIONES:
- Se sugiere correlación con ecografía mamaria debido al patrón mamográfico y control mamográfico anual.